Edad: 54 años
Motivo: Control
Antecedentes familiares: Hermana(s)
Tratamiento hormonal: No
Última menstruación: hace 10 años
Número de hijos: 1

MAMOGRAFÍA DIGITALIZADA BILATERAL CRÁNEO-CAUDAL Y MEDIO LATERAL OBLÍCUAS
NO SE OBSERVAN ALTERACIONES CUTÁNEAS NI DEL PEZÓN.
LAS MAMAS SE PRESENTAN HETEROGÉNEAMENTE DENSAS QUE PODRÍA OCULTAR ALGUNOS NÓDULOS PEQUEÑOS (MAMAS TIPO C).
EN EL CSE, PLANO MEDIO DE LA MAMA IZQUIERDA, SE VISUALIZA UNA PEQUEÑA IMAGEN NODULAR OVALADA, ISODENSA, CIRCUNSCRITA, DE 5 MM DE DIÁMETRO MAYOR, NO DELIMITADA EN MAMOGRAFÍA ANTERIOR.
NO SE OBSERVAN CALCIFICACIONES SOSPECHOSAS.
SE EVIDENCIAN CALCIFICACIONES PUNTIFORMES AISLADAS EN AMBAS MAMAS.
IMÁGENES NODULARES CON CARACTERES GANGLIONARES EN AMBAS REGIONES PECTOAXILARES.
CONCLUSIÓN:
- MAMAS CON ÁREAS DENSAS.
- IMAGEN NODULAR DE NATURALEZA A DETERMINAR EN LA MAMA IZQUIERDA.
- CALCIFICACIONES CON CARACTERES BENIGNOS EN AMBAS MAMAS.
- BI-RADS 0 (Según la ACR). Requerirá de estudio complementario.
RECOMENDACIONES:
- SE SUGIERE ECOGRAFÍA MAMARIA PARA POSTERIOR RECATEGORIZACIÓN.